Edad: 58 años
Motivo: Control
Historia familiar: Prima(s)
Tratamiento hormonal: No
FUM: hace 10 años
Número de hijos: 3

MAMOGRAFÍA DIGITAL BILATERAL CRÁNEO-CAUDAL Y MEDIO LATERAL OBLÍCUAS
NO SE OBSERVAN ALTERACIONES CUTÁNEAS NI DEL MAMELÓN.-
LAS MAMAS ESTÁN COMPUESTAS POR SECTORES DISPERSOS DE DENSIDAD FIBROGLANDULAR (MAMAS TIPO B).
NO SE OBSERVAN CALCIFICACIONES SOSPECHOSAS.-
SE VISUALIZAN CALCIFICACIONES VASCULARES Y PUNTIFORMES AISLADAS EN AMBAS MAMAS.-
IMÁGENES NODULARES CON CARACTERES GANGLIONARES EN AMBAS REGIONES PECTOAXILARES.-
CONCLUSIÓN:
- CALCIFICACIONES CON CARACTERES BENIGNOS EN AMBAS MAMAS.-
- BI-RADS 2 (Según la ACR).
RECOMENDACIONES:
- SE SUGIERE CONTROL ANUAL.-